Edad: 49 años
Motivo del estudio: Primer control mamográfico
Historia familiar: No
Tratamiento hormonal: No
Última menstruación: este mes
Número de hijos: 5

MAMOGRAFÍA DIGITALIZADA BILATERAL CRÁNEO-CAUDAL Y MEDIO LATERAL OBLÍCUAS
No se observan alteraciones cutáneas ni del pezón.
Las mamas están compuestas por sectores dispersos de densidad fibroglandular (ACR tipo b).
No se logra apreciar nódulos, asimetrías ni áreas de distorsión parenquimatosa.
No se visualizan calcificaciones sospechosas de malignidad.
Imagen nodular con carácter ganglionar en la región pectoaxilar izquierda.
No se cuenta con estudios previos para informe comparativo.
CONCLUSIÓN:
- Mamografía dentro de los parámetros normales para la edad de la paciente.
- BI-RADS ® 1 (según la ACR).
RECOMENDACIONES:
- Se sugiere control anual.